Edad: 54 años
Motivo del estudio: Control
Historia familiar: No
Terapia hormonal: No
FUM: hace 9 años

MAMOGRAFÍA DIGITALIZADA BILATERAL CRÁNEO-CAUDAL Y MEDIO LATERAL OBLÍCUAS
NO SE OBSERVAN ALTERACIONES CUTÁNEAS NI DEL PEZÓN.
LAS MAMAS ESTÁN COMPUESTAS POR SECTORES DISPERSOS DE DENSIDAD FIBROGLANDULAR (MAMAS TIPO B).
EN EL CSE DE AMBAS MAMAS, SE VISUALIZAN AL MENOS DOS IMÁGENES NODULARES DEL LADO DERECHO Y TRES DEL LADO IZQUIERDO, OVALADAS, ISODENSAS, CIRCUNSCRITAS, QUE MIDEN ENTRE 3 Y 6 MM DE DIÁMETRO MAYOR, CON CARACTERES DE GANGLIOS LINFÁTICOS INTRAMAMARIOS.
NO SE OBSERVAN CALCIFICACIONES SOSPECHOSAS.
SE EVIDENCIAN CALCIFICACIONES PUNTIFORMES AISLADAS EN AMBAS MAMAS.
IMÁGENES NODULARES CON CARACTERES GANGLIONARES EN AMBAS REGIONES PECTOAXILARES.
CONCLUSIÓN:
- IMÁGENES NODULARES CON CARACTERES DE GLI EN AMBAS MAMAS.
- CALCIFICACIONES CON CARACTERES BENIGNOS EN AMBAS MAMAS.
- BI-RADS 2 (Según la ACR).
RECOMENDACIONES:
- SE SUGIERE CORRELACIÓN CON ECOGRAFÍA MAMARIA Y CONTROL MAMOGRÁFICO ANUAL.